Edad: 57 años
Indicación: Control
Historia familiar: No
Terapia hormonal: No
FUM: hace 7 años
Hijos: 0
MAMOGRAFÍA DIGITAL BILATERAL CRÁNEO-CAUDAL Y MEDIO LATERAL OBLÍCUAS
NO SE OBSERVAN ALTERACIONES CUTÁNEAS NI DEL MAMELÓN.
LAS MAMAS SE PRESENTAN HETEROGÉNEAMENTE DENSAS QUE PODRÍAN OCULTAR ALGUNOS NÓDULOS PEQUEÑOS (MAMAS TIPO C).
EN AMBAS MAMAS IMPRESIONAN ALGUNAS OPACIDADES NODULARES OVALADAS, ISODENSAS Y DE MÁRGENES OSCURECIDOS, QUE MIDEN ENTRE 3 Y 8 MM DE DIÁMETRO MAYOR, LAS CUALES REQUERIRÁN DE EVALUACIÓN ECOGRÁFICA.
NO SE OBSERVAN CALCIFICACIONES SOSPECHOSAS.
SE VISUALIZAN CALCIFICACIONES REDONDEADAS AISLADAS EN AMBAS MAMAS.
IMAGEN NODULAR VISUALIZADO PARCIALMENTE, CON CARÁCTER GANGLIONAR, EN LA REGIÓN PECTOAXILAR DERECHA.
REGIÓN PECTOAXILAR IZQUIERDA LIGERAMENTE PROMINENTE, A EXPENSAS DE TEJIDO ADIPOSO.
CONCLUSIÓN:
- MAMAS CON ÁREAS DENSAS.
- OPACIDADES NODULARES DE NATURALEZA A DETERMINAR EN AMBAS MAMAS.
- CALCIFICACIONES CON CARACTERES BENIGNOS EN AMBAS MAMAS.
- BI-RADS 0 (Según la ACR). Requerirá de estudio complementario.
RECOMENDACIONES:
- SE SUGIERE ECOGRAFÍA MAMARIA PARA POSTERIOR RECATEGORIZACIÓN.